Edad: 47 años
Motivo: Control
Historia familiar: No
Tratamiento hormonal: No
FUM: hace más de 1 año
Hijos: 3
MAMOGRAFÍA DIGITAL BILATERAL CRÁNEO-CAUDAL Y MEDIO LATERAL OBLÍCUAS
NO SE OBSERVAN ALTERACIONES CUTÁNEAS NI DEL MAMELÓN.
LAS MAMAS SON MUY DENSAS, LO QUE DISMINUYE LA SENSIBILIDAD MAMOGRÁFICA (TIPO D).
EN LA UNIÓN DE CUADRANTES, PLANO ANTERIOR-MEDIO DE LA MAMA IZQUIERDA, IMPRESIONA UNA IMAGEN NODULAR OVALADA, ISODENSA Y DE MÁRGENES OSCURECIDOS.
NO SE OBSERVAN CALCIFICACIONES SOSPECHOSAS.
SE EVIDENCIAN CALCIFICACIONES PUNTIFORMES AISLADAS EN AMBAS MAMAS.
EN LA REGIÓN PECTOAXILAR DERECHA SE VISUALIZA ESTROMA MAMARIO, COMPATIBLE CON MAMA SUPERNUMERARIA TIPO IV (CLASIFICACIÓN DE KAJAVA).
IMÁGENES NODULARES VISUALIZADOS PARCIALMENTE, CON CARACTERES GANGLIONARES, EN AMBAS REGIONES PECTOAXILARES.
CONCLUSIÓN:
- MAMAS DENSAS.
- IMAGEN NODULAR EN MAMA IZQUIERDA.
- CALCIFICACIONES CON CARACTERES BENIGNOS EN AMBAS MAMAS.
- IMAGEN COMPATIBLE CON MAMA AXILAR DERECHA.
ECOGRAFÍA MAMARIA REALIZADA EN LA FECHA DE HOY INFORMA FORMACIÓN NODULAR CIRCUNSCRITA, PALPABLE EN MAMA LA IZQUIERDA Y QUISTE SIMPLE EN MAMA DERECHA.
- BI-RADS 4A (Según la ACR).
RECOMENDACIONES:
- SE SUGIERE CARACTERIZACIÓN HISTOLÓGICA Y CONTROLES SEGÚN CRITERIO DEL MÉDICO TRATANTE.